Edad: 45 años
Motivo del estudio: Paciente refiere nódulos palpables en mama izquierda
Antecedentes familiares: Tía(s)
Terapia hormonal: No
FUM: este mes
Número de hijos: 2

MAMOGRAFÍA DIGITALIZADA BILATERAL CRÁNEO-CAUDAL Y MEDIO LATERAL OBLÍCUAS
No se observan alteraciones cutáneas ni del pezón.
Las mamas están compuestas por sectores dispersos de densidad fibroglandular (ACR tipo b).
En la incidencia MLO, unión de cuadrantes, plano posterior de la mama izquierda, impresiona un área de asimetría, de aspecto nodular, no delimitada en mamografías anteriores, y la cual requerirá de evaluación complementaria.
Se evidencian calcificaciones puntiformes aisladas en ambas mamas.
No se visualizan calcificaciones sospechosas de malignidad.
Imágenes nodulares con caracteres ganglionares en ambas regiones pectoaxilares.
CONCLUSIÓN:
- Asimetría nodular en mama izquierda.
- Calcificaciones con caracteres benignos en ambas mamas.
- Bi-rads ® 0 (según la ACR).
RECOMENDACIONES:
- Se sugiere correlación con ecografía mamaria para posterior recategorización.